EDAD: 44 años
INDICACIÓN: Control
ANTECEDENTES FAMILIARES: Hermana(s)
TRATAMIENTO HORMONAL: No
ÚLTIMA MENSTRUACIÓN: este mes
NÚMERO DE HIJOS: 2
MAMOGRAFÍA DIGITALIZADA BILATERAL CRÁNEO-CAUDAL Y MEDIO LATERAL OBLÍCUAS
Las mamas están compuestas por sectores dispersos de densidad fibroglandular (mamas tipo b).
En la región periareolar derecha, se visualiza retracción cutánea con ligera distorsión de la arquitectura parenquimatosa, a correlacionar con antecedente quirúrgico de la paciente.
No se observan calcificaciones sospechosas.
Imágenes nodulares con caracteres ganglionares en ambas regiones pectoaxilares.
En estudio actual ya no delimitamos imagen nodular en mama derecha, visualizada en estudios anteriores (paciente con antecedente de cirugía de nódulo de mama derecha, cuyo resultado de anatomía patológica informa papiloma intraductal).
CONCLUSIÓN:
- Área de distorsión parenquimatosa en mama derecha, en probable relación a cambios posquirúrgicos.
- Bi-rads 2 (según la ACR).
RECOMENDACIONES:
- Se sugiere control anual.